Edad: 60 años
Indicación: Cirugía conservadora de mama izquierda por Cancer
Antecedentes familiares: Madre
Tratamiento hormonal: No
Última menstruación: hace 7 años
Hijos: 3

MAMOGRAFÍA DIGITAL BILATERAL CRÁNEO-CAUDAL Y MEDIO LATERAL OBLÍCUAS
LAS MAMAS ESTÁN COMPUESTAS POR TEJIDO ADIPOSO CASI EN SU TOTALIDAD (MAMAS TIPO B).
EN LA UNIÓN DE CUADRANTES SUPERIORES, PLANO POSTERIOR DE LA MAMA IZQUIERDA, SE VISUALIZA RETRACCIÓN Y ENGROSAMIENTO CUTÁNEO, CON DISTORSIÓN DE LA ARQUITECTURA PARENQUIMATOSA A ESE NIVEL, A CORRELACIONAR CON ANTECEDENTE QUIRÚRGICO DE LA PACIENTE.
NO SE OBSERVAN CALCIFICACIONES SOSPECHOSAS.
SE EVIDENCIAN CALCIFICACIONES PUNTIFORMES AISLADAS EN AMBAS MAMAS.
LAS REGIONES PECTOAXILARES ABARCADAS SE PRESENTAN LIBRES.
SIN CAMBIOS SIGNIFICATIVOS CON RESPECTO A MAMOGRAFÍAS ANTERIORES REALIZADAS EN EL 2018, 2019. 2020 Y 2021 EN ESTE MISMO SERVICIO.
CONCLUSIÓN:
- ÁREA DE DISTORSIÓN PARENQUIMATOSA EN MAMA IZQUIERDA, EN PROBABLE RELACIÓN A CAMBIOS POSQUIRÚRGICOS.
- CALCIFICACIONES CON CARACTERES BENIGNOS EN AMBAS MAMAS.
- BI-RADS 2 (Según la ACR).
RECOMENDACIONES:
- SE SUGIERE CONTROL MAMOGRÁFICO ANUAL.